EDAD: 58 años
MOTIVO DEL ESTUDIO: Control
HISTORIA FAMILIAR: Madre
TERAPIA HORMONAL: No
FUM: hace 18 años
NÚMERO DE HIJOS: 2
MAMOGRAFÍA DIGITALIZADA BILATERAL CRÁNEO-CAUDAL Y MEDIO LATERAL OBLÍCUAS
No se observan alteraciones cutáneas ni del pezón.
Las mamas están compuestas por sectores dispersos de densidad fibroglandular (ACR tipo b).
En el CSE, plano medio de la mama izquierda, se visualizan al menos tres pequeñas imágenes nodulares ovaladas, isodensas, circunscritas, que miden en promedio 4 mm de diámetro mayor (¿ganglios linfáticos intramamarios?), no delimitadas en mamografía anterior.
No se observan calcificaciones sospechosas de malignidad.
Se evidencian calcificaciones vasculares incipientes en ambas mamas.
Imágenes nodulares con caracteres ganglionares, en ambas regiones pectoaxilares.
CONCLUSIÓN Y VALORACIÓN:
- Imágenes nodulares de naturaleza a determinar en la mama izquierda.
- Calcificaciones con caracteres benignos en ambas mamas.
- BI-RADS ® 0 (según la ACR).
RECOMENDACIONES:
- Se sugiere ecografía mamaria para posterior recategorización.